Edad: 43 años
Motivo: Control
Antecedentes familiares: No
Tratamiento hormonal: No
FUM: este mes
Hijos: 3

MAMOGRAFÍA DIGITAL BILATERAL CRÁNEO-CAUDAL Y MEDIO LATERAL OBLÍCUAS
NO SE OBSERVAN ALTERACIONES CUTÁNEAS NI DEL MAMELÓN.
LAS MAMAS SE PRESENTAN HETEROGÉNEAMENTE DENSAS QUE PODRÍA OCULTAR ALGUNOS NÓDULOS PEQUEÑOS (MAMAS TIPO C).
EN EL CSE, PLANO MEDIO DE LA MAMA DERECHA, IMPRESIONA UNA OPACIDAD NODULAR, OVALADA, ISODENSA Y DE MÁRGENES OSCURECIDOS, DE 7 MM DE DIÁMETRO MAYOR.
NO SE OBSERVAN CALCIFICACIONES SOSPECHOSAS.
SE VISUALIZAN CALCIFICACIONES PUNTIFORMES AISLADAS EN AMBAS MAMAS.
IMÁGENES NODULARES CON CARACTERES GANGLIONARES EN AMBAS REGIONES PECTOAXILARES.
EN ESTUDIO ACTUAL EVIDENCIAMOS UNA IMAGEN NODULAR EN MAMA DERECHA, NO DELIMITADA EN MAMOGRAFÍA ANTERIOR DE FECHA 09-02-21.
CONCLUSIÓN:
- MAMAS CON ÁREAS DENSAS.
- OPACIDAD NODULAR DE NATURALEZA A DETERMINAR EN MAMA DERECHA.
- CALCIFICACIONES CON CARACTERES BENIGNOS EN AMBAS MAMAS.
- BI-RADS 0 (Según la ACR). Requerirá de estudio complementario.
RECOMENDACIONES:
- SE SUGIERE ECOGRAFÍA MAMARIA PARA POSTERIOR RECATEGORIZACIÓN.